Edad: 37 años
Motivo del estudio: Nódulo palpable en mama derecha
Antecedentes familiares: No
Terapia hormonal: No
FUM: este mes
Número de hijos: 0
MAMOGRAFÍA DIGITALIZADA BILATERAL CRÁNEO-CAUDAL Y MEDIO LATERAL OBLÍCUAS
No se observan alteraciones cutáneas ni del pezón.
Las mamas son muy densas, lo que disminuye la sensibilidad mamográfica (ACR tipo d).
Se evidencian calcificaciones redondeadas aisladas en ambas mamas.
No se visualizan calcificaciones sospechosas de malignidad.
Imágenes nodulares con caracteres ganglionares en ambas regiones pectoaxilares, una de ellas, ubicada en el lado derecho, impresiona de densidad aumentada y de morfología alterada.
No se cuenta con estudios anteriores para informe comparativo.
CONCLUSIÓN Y VALORACIÓN:
- Mamas densas.
- Calcificaciones con caracteres benignos en ambas mamas.
- Adenopatía pectoaxilar derecha.
- BI-RADS ® 0 (según la ACR). Requerirá de estudio complementario.
RECOMENDACIONES:
- Se sugiere ecografía mamaria y axilar para posterior recategorización.